EDAD: 40 años
MOTIVO: Prótesis mamaria
ANTECEDENTES FAMILIARES: No
TERAPIA HORMONAL: Si
ÚLTIMA MENSTRUACIÓN: el mes pasado
NÚMERO DE HIJOS: 2

MAMOGRAFÍA DIGITALIZADA BILATERAL CRÁNEO-CAUDAL MEDIO LATERAL OBLÍCUA
Mamas con prótesis de ubicación retroglandular.
Las mamas están compuestas por sectores dispersos de densidad fibroglandular (ACR tipo b).
Los implantes se presentan íntegros, sin deformaciones ni desplazamientos.
No se observan calcificaciones sospechosas de malignidad.
Imágenes nodulares con caracteres ganglionares, en ambas regiones pectoaxilares.
No se cuenta con estudios previos para informe comparativo.
IMPRESIÓN DIAGNÓSTICA Y VALORACIÓN:
- Mamas con prótesis de aspecto conservado.
- BI-RADS ® 2 (según la ACR).
RECOMENDACIONES:
- Sugerimos complementar el estudio con ecografía mamaria.